Edad: 46 años
Motivo del estudio: Mastectomía izquierda por Cancer – Control
Historia familiar: No
Tratamiento hormonal: No
Última menstruación: hace más de 1 año
Hijos: 2

MAMOGRAFÍA DIGITALIZADA DERECHA CRÁNEO-CAUDAL, MEDIO LATERAL OBLÍCUA Y LATERAL ESTRICTA
NO SE OBSERVAN ALTERACIONES CUTÁNEAS NI DEL PEZÓN.
LA MAMA ESTÁ COMPUESTA POR SECTORES DISPERSOS DE DENSIDAD FIBROGLANDULAR (MAMA TIPO B).
NO SE OBSERVAN CALCIFICACIONES SOSPECHOSAS.
IMÁGENES NODULARES CON CARACTERES GANGLIONARES EN LA REGIÓN PECTOAXILAR.
SIN CAMBIOS SIGNIFICATIVOS CON RESPECTO A MAMOGRAFÍA ANTERIOR.
CONCLUSIÓN:
- BI-RADS 1 (Según la ACR).
RECOMENDACIONES:
- SE SUGIERE CONTROL MAMOGRÁFICO ANUAL.